Edad: 67 años
Indicación: Control
Antecedentes familiares: No
Terapia hormonal: No
Última menstruación: hace 12 años
Número de hijos: 2
MAMOGRAFÍA DIGITALIZADA BILATERAL CRÁNEO-CAUDAL Y MEDIO LATERAL OBLÍCUAS
No se observan alteraciones cutáneas ni del pezón.
Las mamas están compuestas por tejido adiposo casi en su totalidad, observándose restos de tejido glandular en ambas regiones retroareolares (mamas tipo a).
No se observan calcificaciones sospechosas.
Se evidencian calcificaciones vasculares incipientes y redondeadas aisladas en ambas mamas.
Imágenes nodulares con caracteres ganglionares, en ambas regiones pectoaxilares.
CONCLUSIÓN:
- Calcificaciones con caracteres benignos en ambas mamas.
- Bi-rads 2 (según la ACR).
RECOMENDACIONES:
- Se sugiere control mamográfico anual.